Edad: 53 años
Indicación: Control
Antecedentes familiares: No
Terapia hormonal: No
Última menstruación: hace 6 años
Hijos: 3
MAMOGRAFÍA DIGITAL BILATERAL CRÁNEO-CAUDAL Y MEDIO LATERAL OBLÍCUAS
NO SE OBSERVAN ALTERACIONES CUTÁNEAS NI DEL MAMELÓN.
LAS MAMAS ESTÁN COMPUESTAS POR SECTORES DISPERSOS DE DENSIDAD FIBROGLANDULAR (TIPO B).
NO SE OBSERVAN CALCIFICACIONES SOSPECHOSAS.
LAS REGIONES PECTOAXILARES ABARCADAS SE PRESENTAN LIBRES.
CONCLUSIÓN:
- MAMOGRAFÍA DENTRO DE LOS PARÁMETROS NORMALES PARA LA EDAD DE LA PACIENTE.
- BI-RADS 1 (Según la ACR).
RECOMENDACIONES:
- SE SUGIERE CONTROL ANUAL.